EDAD: 38 años
MOTIVO DEL ESTUDIO: Mastalgia derecha - Control
ANTECEDENTES FAMILIARES: No
TRATAMIENTO HORMONAL: No
ÚLTIMA MENSTRUACIÓN: este mes
HIJOS: 1
MAMOGRAFÍA DIGITAL BILATERAL CRÁNEO-CAUDAL Y MEDIO LATERAL OBLÍCUAS
NO SE OBSERVAN ALTERACIONES CUTÁNEAS NI DEL MAMELÓN.
LAS MAMAS SE PRESENTAN HETEROGÉNEAMENTE DENSAS QUE PODRÍA OCULTAR ALGUNOS NÓDULOS PEQUEÑOS (MAMAS TIPO C).
EN LA REGIÓN RETROAREOLAR DE LA MAMA DERECHA, SE VISUALIZA UNA IMAGEN NODULAR OVALADA, ISODENSA Y DE MÁRGENES OSCURECIDOS, DE 18 MM DE DIÁMETRO MAYOR, LA CUAL REQUERIRÁ DE EVALUACIÓN ECOGRÁFICA.
NO SE OBSERVAN CALCIFICACIONES SOSPECHOSAS.
IMAGEN NODULAR CON CARÁCTER GANGLIONAR, EN LA REGIÓN PECTOAXILAR IZQUIERDA.
CONCLUSIÓN:
- MAMAS CON ÁREAS DENSAS.
- IMAGEN NODULAR DE NATURALEZA A DETERMINAR EN MAMA DERECHA.
- BI-RADS 0 (Según la ACR). Requerirá de estudio complementario.
RECOMENDACIONES:
- SE SUGIERE ECOGRAFÍA MAMARIA PARA POSTERIOR RECATEGORIZACIÓN.